Edad: 47 años
Motivo: Control
Historia familiar: No
Tratamiento hormonal: No
FUM: hace más de 1 año
Hijos: 1
MAMOGRAFÍA DIGITALIZADA BILATERAL CRÁNEO-CAUDAL Y MEDIO LATERAL OBLÍCUAS
No se observan alteraciones cutáneas ni del pezón.
Las mamas están compuestas por sectores dispersos de densidad fibroglandular (ACR tipo b).
No se visualizan calcificaciones sospechosas.
Se evidencian calcificaciones puntiformes aisladas en ambas mamas.
Imágenes nodulares con caracteres ganglionares en la región pectoaxilar izquierda.
CONCLUSIÓN:
- Calcificaciones con caracteres benignos en ambas mamas.
- BI-RADS ® 2 (según la ACR).
RECOMENDACIONES:
- Se sugiere control anual.